Edad: 45 años
Indicación: Primer control mamográfico
Antecedentes familiares: Prima(s)
Terapia hormonal: No
FUM: este mes

MAMOGRAFÍA DIGITALIZADA BILATERAL CRÁNEO-CAUDAL Y MEDIO LATERAL OBLÍCUAS
No se observan alteraciones cutáneas ni del pezón.
Las mamas están compuestas por sectores dispersos de densidad fibroglandular (ACR tipo b).
No se visualizan calcificaciones sospechosas de malignidad.
Se evidencian calcificaciones puntiformes aisladas en ambas mamas y una redondeada en la región retroareolar de la mama derecha.
Imágenes nodulares con caracteres ganglionares en ambas regiones pectoaxilares.
No se cuenta con estudios previos para informe comparativo.
CONCLUSIÓN:
- Calcificaciones con caracteres benignos en ambas mamas.
- BI-RADS ® 2 (según la ACR).
RECOMENDACIONES:
- Se sugiere correlación con ecografía mamaria y control mamográfico anual.